EDAD: 55 años
MOTIVO: Control
ANTECEDENTES FAMILIARES: No
TRATAMIENTO HORMONAL: No
FUM: hace 6 años
HIJOS: 2
MAMOGRAFÍA DIGITALIZADA BILATERAL CRÁNEO-CAUDAL Y MEDIO LATERAL OBLÍCUAS
No se observan alteraciones cutáneas ni del pezón.
Las mamas se presentan heterogéneamente densas que podría ocultar algunos nódulos pequeños (ACR tipo c).
En la unión de cuadrantes externos, plano medio de la mama izquierda, impresiona un área de asimetría focal, no descrita en mamografía anterior, la cual podría corresponder a una superposición estromal y requerirá de evaluación complementaria.
Se evidencian calcificaciones puntiformes aisladas en ambas mamas.
No se visualizan calcificaciones sospechosas de malignidad.
Imágenes nodulares con caracteres ganglionares en ambas regiones pectoaxilares.
CONCLUSIÓN Y VALORACIÓN:
- Mamas con áreas densas.
- Área de asimetría focal en mama izquierda.
- Calcificaciones con caracteres benignos en ambas mamas.
- BI-RADS ® 0 (según la ACR). Requerirá de estudio complementario.
RECOMENDACIONES:
- Se sugiere correlación con ecografía mamaria para posterior recategorización.